Edad: 44 años
Indicación: Control
Historia familiar: Hermana(s)
Terapia hormonal: No
FUM: este mes
Hijos: 2

MAMOGRAFÍA DIGITAL BILATERAL CRÁNEO-CAUDAL Y MEDIO LATERAL OBLÍCUAS
NO SE OBSERVAN ALTERACIONES CUTÁNEAS NI DEL MAMELÓN.
LAS MAMAS SE PRESENTAN HETEROGÉNEAMENTE DENSAS QUE PODRÍAN OCULTAR ALGUNOS NÓDULOS PEQUEÑOS (MAMAS TIPO C).
NO SE OBSERVAN CALCIFICACIONES SOSPECHOSAS.
SE VISUALIZAN CALCIFICACIONES PUNTIFORMES AISLADAS EN AMBAS MAMAS.
IMAGEN NODULAR CON CARÁCTER GANGLIONAR, EN LA REGIÓN PECTOAXILAR DERECHA.
SIN CAMBIOS SIGNIFICATIVOS CON RESPECTO A MAMOGRAFÍA ANTERIOR REALIZADA EN FECHA 04-04-18 EN ESTE MISMO SERVICIO.
CONCLUSIÓN:
- MAMAS CON ÁREAS DENSAS.
- CALCIFICACIONES CON CARACTERES BENIGNOS EN AMBAS MAMAS.
- BI-RADS 2 (Según la ACR).
RECOMENDACIONES:
- SE SUGIERE CORRELACIÓN CON ECOGRAFÍA MAMARIA DEBIDO AL PATRÓN MAMOGRÁFICO.